EDAD: 38 años
MOTIVO DEL ESTUDIO: Primer control mamográfico
ANTECEDENTES FAMILIARES: No
TRATAMIENTO HORMONAL: No
ÚLTIMA MENSTRUACIÓN: este mes
HIJOS: 2
MAMOGRAFÍA DIGITALIZADA BILATERAL CRÁNEO-CAUDAL Y MEDIO LATERAL OBLÍCUAS
No se observan alteraciones cutáneas ni del pezón.
Las mamas están compuestas por sectores dispersos de densidad fibroglandular (ACR tipo b).
No se visualizan calcificaciones sospechosas de malignidad.
Las regiones pectoaxilares abarcadas se presentan libres.
Ecografía mamaria practicada en el día de hoy informa mamas ecográficamente normales.
IMPRESIÓN DIAGNÓSTICA Y VALORACIÓN:
- Mamografía dentro de los parámetros normales para la edad de la paciente.
- BI-RADS ® 1 (según la ACR).
RECOMENDACIONES:
- Se sugiere controles según criterio del médico tratante.